Edad: 59 años
Motivo: Control
Antecedentes familiares: No
Terapia hormonal: No
Número de hijos: 2
MAMOGRAFÍA DIGITALIZADA BILATERAL CRÁNEO-CAUDAL Y MEDIO LATERAL OBLÍCUAS
No se observan alteraciones cutáneas.
Las mamas se presentan heterogéneamente densas que podría ocultar algunos nódulos pequeños (ACR tipo c).
En ambas mamas impresionan algunas áreas de asimetrías, de aspecto nodular, las cuales requerirán de evaluación complementaria.
Se evidencian calcificaciones puntiformes aisladas en ambas mamas.
No se visualizan calcificaciones sospechosas de malignidad.
Imágenes nodulares con caracteres ganglionares en ambas regiones pectoaxilares, algunas del lado derecho, impresionan de densidad aumentada.
No se cuenta con estudios previos para informe comparativo.
CONCLUSIÓN Y VALORACIÓN:
- Mamas con áreas densas.
- Asimetrías nodulares en ambas mamas.
- Calcificaciones con caracteres benignos en ambas mamas.
- Adenopatía pectoaxilar derecha.
- BI-RADS ® 0 (según la ACR). Requerirá de estudio complementario.
RECOMENDACIONES:
- Se sugiere ecografía mamaria para posterior recategorización.